Edad: 34 años
Indicación: Primer control mamográfico
Historia familiar: No
Tratamiento hormonal: No
Última menstruación: este mes
Hijos: 4
MAMOGRAFÍA DIGITAL BILATERAL CRÁNEO-CAUDAL Y MEDIO LATERAL OBLÍCUAS
NO SE OBSERVAN ALTERACIONES CUTÁNEAS NI DEL MAMELÓN.
LAS MAMAS SON MUY DENSAS, LO QUE DISMINUYE LA SENSIBILIDAD MAMOGRÁFICA (TIPO D).
EN AMBAS MAMAS IMPRESIONAN ALGUNAS IMÁGENES NODULARES OVALADAS, ISODENSAS, ALGUNAS CIRCUNSCRITAS Y OTRAS DE MÁRGENES OSCURECIDOS, LA DE MAYOR TAMAÑO SE VISUALIZA EN LA INCIDENCIA CC, REGIÓN EXTERNA, PLANO MEDIO DE LA MAMA IZQUIERDA, Y MIDE 16 MM DE DIÁMETRO MAYOR.
EN EL CSE, PLANO POSTERIOR DE LA MAMA DERECHA, SE OBSERVA UNA PEQUEÑA IMAGEN NODULAR REDONDEADA, CIRCUNSCRITA, DE DENSIDAD GRASA, DE 4 MM DE DIÁMETRO (¿LIPOMA?).
NO SE EVIDENCIAN CALCIFICACIONES SOSPECHOSAS.
SE VISUALIZAN CALCIFICACIONES PUNTIFORMES AISLADAS EN AMBAS MAMAS.
IMÁGENES NODULARES CON CARACTERES GANGLIONARES EN AMBAS REGIONES PECTOAXILARES.
CONCLUSIÓN:
- MAMAS DENSAS.
- IMÁGENES NODULARES DE NATURALEZA A DETERMINAR EN AMBAS MAMAS.
- CALCIFICACIONES CON CARACTERES BENIGNOS EN AMBAS MAMAS.
- BI-RADS 0 (Según la ACR). Requerirá de estudio complementario.
RECOMENDACIONES:
- SE SUGIERE ECOGRAFÍA MAMARIA PARA POSTERIOR RECATEGORIZACIÓN.